Edad: 47 años
Motivo del estudio: Control
Antecedentes familiares: No
Tratamiento hormonal: No
FUM: el mes pasado
Hijos: 2
MAMOGRAFÍA DIGITAL BILATERAL CRÁNEO-CAUDAL Y MEDIO LATERAL OBLÍCUAS
NO SE OBSERVAN ALTERACIONES CUTÁNEAS NI DEL MAMELÓN.
LAS MAMAS SE PRESENTAN HETEROGÉNEAMENTE DENSAS QUE PODRÍA OCULTAR ALGUNOS NÓDULOS PEQUEÑOS (MAMAS TIPO C).
EN EL CII, PLANO POSTERIOR DE LA MAMA IZQUIERDA, SE EVIDENCIA UNA IMAGEN NODULAR OVALADA, HIPERDENSA, CIRCUNSCRITA, DE 15 MM DE DIÁMETRO MAYOR, YA VISUALIZADA EN ESTUDIO ANTERIOR.
NO SE OBSERVAN CALCIFICACIONES SOSPECHOSAS.
IMÁGENES NODULARES CON CARACTERES GANGLIONARES EN AMBAS REGIONES PECTOAXILARES.
EN ESTUDIO ACTUAL LA IMAGEN NODULAR VISUALIZADA EN MAMA IZQUIERDA SE PRESENTA AUMENTADA DE TAMAÑO EN COMPARACIÓN A MAMOGRAFÍA PREVIA DE FECHA 23-01-20.
CONCLUSIÓN:
- MAMAS CON ÁREAS DENSAS.
- IMAGEN NODULAR DE NATURALEZA A DETERMINAR EN MAMA IZQUIERDA.
- BI-RADS 0 (Según la ACR). Requerirá de estudio complementario.
RECOMENDACIONES:
- SE SUGIERE ECOGRAFÍA MAMARIA PARA POSTERIOR RECATEGORIZACIÓN.